EDAD: 50 años
INDICACIÓN: Control
ANTECEDENTES FAMILIARES: Prima(s)
TERAPIA HORMONAL: No
FUM: hace 2 años
HIJOS: 3

MAMOGRAFÍA DIGITAL BILATERAL CRÁNEO-CAUDAL Y MEDIO LATERAL OBLÍCUAS
NO SE OBSERVAN ALTERACIONES CUTÁNEAS NI DEL MAMELÓN.
LAS MAMAS ESTÁN COMPUESTAS POR SECTORES DISPERSOS DE DENSIDAD FIBROGLANDULAR (MAMAS TIPO B).
EN EL CSE, PLANO MEDIO DE LA MAMA IZQUIERDA, SE VISUALIZA UNA IMAGEN NODULAR OVALADA, HIPERDENSA, CIRCUNSCRITA, DE 9 MM DE DIÁMETRO MAYOR, LA CUAL REQUERIRÁ DE EVALUACIÓN ECOGRÁFICA.
NO SE OBSERVAN CALCIFICACIONES SOSPECHOSAS.
SE EVIDENCIAN CALCIFICACIONES PUNTIFORMES AISLADAS EN AMBAS MAMAS.
IMÁGENES NODULARES CON CARACTERES GANGLIONARES EN AMBAS REGIONES PECTOAXILARES.
CONCLUSIÓN:
- IMAGEN NODULAR DE NATURALEZA A DETERMINAR EN MAMA IZQUIERDA.
- CALCIFICACIONES CON CARACTERES BENIGNOS EN AMBAS MAMAS.
- BI-RADS 0 (Según la ACR). Requerirá de estudio complementario.
RECOMENDACIONES:
- SE SUGIERE ECOGRAFÍA MAMARIA PARA POSTERIOR RECATEGORIZACIÓN.